Edad: 67 años
Indicación: Control
Historia familiar: No
Terapia hormonal: No
FUM: hace 25 años
Hijos: 1
MAMOGRAFÍA DIGITALIZADA BILATERAL CRÁNEO-CAUDAL Y MEDIO LATERAL OBLÍCUAS
No se observan alteraciones cutáneas.
Las mamas están compuestas por sectores dispersos de densidad fibroglandular (ACR tipo b).
No se logra apreciar nódulos, asimetrías ni distorsión de la arquitectura parenquimatosa.
No se visualizan calcificaciones sospechosas de malignidad.
Se evidencian calcificaciones redondeadas aisladas en ambas mamas.
Imágenes nodulares con caracteres ganglionares en ambas regiones pectoaxilares.
Sin cambios significativos con respecto a mamografía anterior.
CONCLUSIÓN Y VALORACIÓN:
- Calcificaciones con caracteres benignos en ambas mamas.
- BI-RADS ® 2 (según la ACR).
RECOMENDACIONES:
- Se sugiere control anual.